EDAD: 41 años
MOTIVO: Primer control mamográfico
HISTORIA FAMILIAR: No
TERAPIA HORMONAL: No
ÚLTIMA MENSTRUACIÓN: el mes pasado
HIJOS: 2

MAMOGRAFÍA DIGITALIZADA BILATERAL CRÁNEO-CAUDAL Y MEDIO LATERAL OBLÍCUAS
NO SE OBSERVAN ALTERACIONES CUTÁNEAS. IMPRESIONA PEZÓN UMBILICADO BILATERAL.
LAS MAMAS SE PRESENTAN HETEROGÉNEAMENTE DENSAS QUE PODRÍA OCULTAR ALGUNOS NÓDULOS PEQUEÑOS (MAMAS TIPO C).
NO SE OBSERVAN CALCIFICACIONES SOSPECHOSAS.
LAS REGIONES PECTOAXILARES ABARCADAS SE PRESENTAN LIBRES.
CONCLUSIÓN:
- MAMAS CON ÁREAS DENSAS.
- BI-RADS 1 (Según la ACR).
RECOMENDACIONES:
- SE SUGIERE CORRELACIÓN CON ECOGRAFÍA MAMARIA DEBIDO AL PATRÓN MAMOGRÁFICO.